EDAD: 58 años
MOTIVO: Control
HISTORIA FAMILIAR: No
TERAPIA HORMONAL: No
ÚLTIMA MENSTRUACIÓN: hace 3 años
HIJOS: 7

MAMOGRAFÍA DIGITALIZADA BILATERAL CRÁNEO-CAUDAL Y MEDIO LATERAL OBLÍCUAS
No se observan alteraciones cutáneas ni del pezón.
Las mamas se presentan heterogéneamente densas que podría ocultar algunos nódulos pequeños (mamas tipo c).
En la incidencia MLO, región superior, plano posterior de la mama izquierda, se visualizan al menos tres imágenes nodulares, dos de ellas impresionan superpuestas, ovaladas, isodensas, circunscritas, que miden entre 5 y 8 mm de diámetro mayor (¿ganglios linfáticos intramamarios?).
No se observan calcificaciones sospechosas.
Se evidencian calcificaciones puntiformes aisladas en ambas mamas.
Imágenes nodulares con caracteres ganglionares en ambas regiones pectoaxilares, la del lado izquierdo parcialmente visualizada.
CONCLUSIÓN:
- Mamas con áreas densas.
- Imágenes nodulares de naturaleza a determinar en la mama izquierda.
- Calcificaciones con caracteres benignos en ambas mamas.
- Bi-rads 0 (según la ACR). Requerirá de estudio complementario.
RECOMENDACIONES:
- Se sugiere ecografía mamaria para posterior recategorización.